Edad: 47 años
Indicación: Nódulos mamarios bilaterales por ecografía
Historia familiar: No
Tratamiento hormonal: No
FUM: hace 2 meses
Número de hijos: 2
MAMOGRAFÍA DIGITALIZADA BILATERAL CRÁNEO-CAUDAL Y MEDIO LATERAL OBLÍCUAS
No se observan alteraciones cutáneas ni del pezón.
Las mamas son muy densas, lo que disminuye la sensibilidad mamográfica (ACR tipo d).
En ambas mamas impresionan algunas áreas de asimetrías, de aspecto nodular, las cuales requerirán de evaluación complementaria.
Se evidencian calcificaciones puntiformes aisladas en ambas mamas.
No se observan calcificaciones sospechosas de malignidad.
Imágenes nodulares con caracteres ganglionares en ambas regiones pectoaxilares, los del lado derecho parcialmente visualizados.
No se cuenta con mamografía previa para informe comparativo.
CONCLUSIÓN Y VALORACIÓN:
- Mamas densas.
- Asimetrías nodulares bilaterales.
- Calcificaciones con caracteres benignos en ambas mamas.
Ecografía mamaria con la que contamos informa imágenes nodulares en ambas mamas, las del lado izquierdo heterogéneas.
- BI-RADS ® 0 (según la ACR).
RECOMENDACIONES:
- Se sugiere ecografía mamaria actualizada para posterior recategorización.